Edad: 48 años
Motivo: Cirugía conservadora de mama derecha por Cancer
Historia familiar: No
Tratamiento hormonal: No
Última menstruación: hace 3 meses
Hijos: 0
MAMOGRAFÍA DIGITAL BILATERAL CRÁNEO-CAUDAL Y MEDIO LATERAL OBLÍCUAS
Las mamas se presentan heterogéneamente densas que podría ocultar algunos nódulos pequeños (ACR tipo c).
En el CSE, plano posterior de la mama derecha, se visualiza retracción cutánea y ligera distorsión de la arquitectura parenquimatosa, a correlacionar con antecedente quirúrgico de la paciente.
En ambas mamas impresionan algunas opacidades nodulares ovaladas, isodensas y de márgenes oscurecidos, que miden entre 3 y 6 mm de diámetro mayor, ya delimitadas en mamografías anteriores.
Se evidencian calcificaciones puntiformes aisladas en ambas mamas.
No se observan calcificaciones sospechosas de malignidad.
Las regiones pectoaxilares abarcadas se presentan libres.
Última ecografía mamaria con la que contamos informa estudio sin hallazgos patológicos.
CONCLUSIÓN Y VALORACIÓN:
-  Mamas con áreas densas.
- Área de distorsión parenquimatosa en mama derecha, en probable relación a cambios posquirúrgicos.
- Opacidades nodulares en ambas mamas, sin traducción ecográfica.
- Calcificaciones con caracteres benignos en ambas mamas.
- BI-RADS ® 2 (según la ACR).
RECOMENDACIONES:
- Se sugiere correlación con ecografía mamaria actualizada y control mamográfico anual.